EDAD: 49 años
MOTIVO DEL ESTUDIO: Control
ANTECEDENTES FAMILIARES: No
TERAPIA HORMONAL: No
ÚLTIMA MENSTRUACIÓN: hace más de 1 año
HIJOS: 3

MAMOGRAFÍA DIGITALIZADA BILATERAL CRÁNEO-CAUDAL Y MEDIO LATERAL OBLÍCUAS
No se observan alteraciones cutáneas ni del pezón.
Las mamas están compuestas por sectores dispersos de densidad fibroglandular, observándose mayor confluencia estromal en ambas regiones retroareolares (ACR tipo b).
No se visualizan calcificaciones sospechosas de malignidad.
Las regiones pectoaxilares abarcadas se presentan libres.
No se cuenta con mamografía anterior para informe comparativo.
Ecografía mamaria con la cual contamos informa mamas ecográficamente normales.
CONCLUSIÓN:
- Mamografía dentro de los parámetros normales para la edad de la paciente.
- BI-RADS ® 1 (según la ACR).
RECOMENDACIONES:
- Se sugiere correlación con ecografía mamaria actualizada y control mamográfico anual.